Edad: 44 años
Motivo: Control
Antecedentes familiares: Tía(s)
Terapia hormonal: No
FUM: este mes
Número de hijos: 1
MAMOGRAFÍA DIGITAL BILATERAL CRÁNEO-CAUDAL Y MEDIO LATERAL OBLÍCUAS
No se observan alteraciones cutáneas ni del pezón.
Las mamas están compuestas por tejido adiposo casi en su totalidad (mamas tipo a).
En el CSE de ambas mamas, se visualizan dos pequeñas imágenes nodulares ovaladas, isodensas, circunscriptas, la del lado derecho en el plano medio, de 3 mm y la del izquierdo en el plano posterior, de 4 mm de diámetro mayor, con caracteres de ganglios linfáticos intramamarios.
No se observan calcificaciones sospechosas.
Se evidencian calcificaciones puntiformes aisladas en ambas mamas.
Imágenes nodulares con caracteres ganglionares en ambas regiones pectoaxilares.
Sin cambios significativos con respecto a mamografía anterior.
CONCLUSIÓN:
- Imágenes nodulares con caracteres de GLI en ambas mamas.
- Calcificaciones con caracteres benignos en ambas mamas.
- Bi-rads 2 (según la ACR).
RECOMENDACIONES:
- Se sugiere control mamográfico anual.